Edad: 62 años
Motivo: Control
Antecedentes familiares: Tía(s)
Terapia hormonal: No
FUM: hace 9 años
Hijos: 2
MAMOGRAFÍA DIGITALIZADA BILATERAL CRÁNEO-CAUDAL Y MEDIO LATERAL OBLÍCUAS
No se observan alteraciones cutáneas ni del pezón.
Las mamas están compuestas por sectores dispersos de densidad fibroglandular (ACR tipo b).
En la mama izquierda, se visualizan dos opacidades nodulares ovaladas, isodensas y de márgenes oscurecidos, uno en el CII, plano posterior, de 10 mm y otro en el CSE, plano medio, de 5 mm de diámetro mayor, no descritas en mamografía anterior.
Se evidencian calcificaciones vasculares incipientes, redondeadas y puntiformes aisladas y algunos con tendencia a la agrupación, en ambas mamas.
Imágenes nodulares con caracteres ganglionares en ambas regiones pectoaxilares.
CONCLUSIÓN Y VALORACIÓN:
- Opacidades nodulares de naturaleza a determinar en la mama izquierda.
- Calcificaciones con tendencia a la agrupación, a controlar, en ambas mamas.
- BI-RADS ® 0 (según la ACR).
RECOMENDACIONES:
- Se sugiere correlación con ecografía mamaria para posterior recategorización.